Edad: 36 años
Motivo del estudio: Primer control
Antecedentes familiares: No
Tratamiento hormonal: No
Última menstruación: este mes
Número de hijos: 0

MAMOGRAFÍA DIGITAL BILATERAL CRÁNEO-CAUDAL Y MEDIO LATERAL OBLÍCUAS
NO SE OBSERVAN ALTERACIONES CUTÁNEAS NI DEL MAMELÓN.-
LAS MAMAS ESTÁN COMPUESTAS POR SECTORES DISPERSOS DE DENSIDAD FIBROGLANDULAR (MAMAS TIPO B).-
EN EL CII, PLANO POSTERIOR DE LA MAMA IZQUIERDA, SE VISUALIZA UNA IMAGEN NODULAR OVALADA, ISODENSA Y DE MÁRGENES OSCURECIDOS, DE 14 MM DE DIÁMETRO MAYOR, ASOCIADA A CALCIFICACIONES AGRUPADAS. EN EL MISMO CUADRANTE, PLANO MEDIO, SE EVIDENCIA UN ÁREA DE ASIMETRÍA FOCAL, DE 16 MM, LA CUAL TAMBIEN IMPRESIONA ESTAR ASOCIADA A CALCIFICACIONES CON TENDENCIA A LA AGRUPACIÓN, POR LO QUE REQUERIRÁN DE ESTUDIOS COMPLEMENTARIOS PARA UNA MEJOR EVALUACIÓN.-
LAS REGIONES PECTOAXILARES ABARCADAS SE PRESENTAN LIBRES.-
CONCLUSIÓN:
- IMAGEN NODULAR DE NATURALEZA A DETERMINAR EN MAMA IZQUIERDA.-
- ÁREA DE DENSIDAD FOCAL ASIMÉTRICA EN MAMA IZQUIERDA.-
- CALCIFICACIONES SOSPECHOSAS EN MAMA IZQUIERDA.-
- BI-RADS 0 (Según la ACR).
RECOMENDACIONES:
- SE SUGIERE CORRELACIÓN CON ECOGRAFÍA MAMARIA E INCIDENCIAS MAGNIFICADAS PARA SU POSTERIOR RECATEGORIZACIÓN.-